Edad: 58 años
Indicación: Control
Historia familiar: No
Terapia hormonal: No
Última menstruación: hace 8 años
Número de hijos: 3
MAMOGRAFÍA DIGITALIZADA BILATERAL CRÁNEO-CAUDAL Y MEDIO LATERAL OBLÍCUAS
No se observan alteraciones cutáneas ni del pezón.
Las mamas se presentan heterogéneamente densas que podría ocultar algunos nódulos pequeños (ACR tipo c).
Se evidencian calcificaciones vasculares incipientes y puntiformes aisladas en ambas mamas.
No se visualizan calcificaciones sospechosas de malignidad.
Imágenes nodulares con caracteres ganglionares en ambas regiones pectoaxilares, el del lado derecho parcialmente visualizado.
Sin cambios significativos con respecto a mamografía anterior.
Ecografía mamaria con la que contamos informa mamas ecográficamente normales.
IMPRESIÓN DIAGNÓSTICA Y VALORACIÓN:
- Mamas con áreas densas.
- Calcificaciones con caracteres benignos en ambas mamas.
- BI-RADS ® 2 (según la ACR).
RECOMENDACIONES:
- Se sugiere correlación con ecografía mamaria actualizada debido al patrón mamográfico y control mamográfico anual.